Edad: 38 años
Motivo: Control
Antecedentes familiares: No
Tratamiento hormonal: No
FUM: este mes
Número de hijos: 3
MAMOGRAFÍA DIGITALIZADA BILATERAL CRÁNEO-CAUDAL Y MEDIO LATERAL OBLÍCUAS
No se observan alteraciones cutáneas ni del pezón.
Las mamas están compuestas por sectores dispersos de densidad fibroglandular, observándose mayor confluencia estromal en ambos cuadrantes superoexternos (ACR tipo b).
No se visualizan calcificaciones sospechosas de malignidad.
Imágenes nodulares con caracteres ganglionares en ambas regiones pectoaxilares.
No se cuenta con estudios anteriores para informe comparativo.
CONCLUSIÓN Y VALORACIÓN:
- Mamografía dentro de los parámetros normales para la edad de la paciente.
- BI-RADS ® 1 (según la ACR).
RECOMENDACIONES:
- Se sugiere correlación con ecografía mamaria y control mamográfico según criterio del médico tratante.